EDAD: 70 años
MOTIVO: Control
ANTECEDENTES FAMILIARES: Hermana(s)
TRATAMIENTO HORMONAL: No
ÚLTIMA MENSTRUACIÓN: hace 22 años
NÚMERO DE HIJOS: 3
MAMOGRAFÍA DIGITAL BILATERAL CRÁNEO-CAUDAL Y MEDIO LATERAL OBLÍCUAS
NO SE OBSERVAN ALTERACIONES CUTÁNEAS NI DEL MAMELÓN.
LAS MAMAS ESTÁN COMPUESTAS POR TEJIDO ADIPOSO CASI EN SU TOTALIDAD (TIPO A).
EN LA INCIDENCIA MLO, REGIÓN SUPERIOR, PLANO POSTERIOR DE LA MAMA DERECHA SE VISUALIZA UNA PEQUEÑA IMAGEN NODULAR OVALADA, ISODENSA, CIRCUNSCRIPTA, DE 4 MM DE DIÁMETRO MAYOR, CON CARACTERES DE GANGLIO LINFÁTICO INTRAMAMARIO.
NO SE OBSERVAN CALCIFICACIONES SOSPECHOSAS.
SE VISUALIZAN CALCIFICACIONES PUNTIFORMES AISLADAS EN AMBAS MAMAS.
LAS REGIONES PECTOAXILARES ABARCADAS SE PRESENTAN LIBRES.
SIN CAMBIOS SIGNIFICATIVOS CON RESPECTO A MAMOGRAFÍAS ANTERIORES REALIZADAS EN EL 2019 Y 2021 EN ESTE MISMO SERVICIO.
CONCLUSIÓN:
- IMAGEN NODULAR CON CARÁCTER DE GLI EN MAMA DERECHA.
- CALCIFICACIONES CON CARACTERES BENIGNOS EN AMBAS MAMAS.
- BI-RADS 2 (Según la ACR).
RECOMENDACIONES:
- SE SUGIERE CONTROL MAMOGRÁFICO ANUAL.